Edad: 62 años
Indicación: Control
Antecedentes familiares: Prima(s)
Tratamiento hormonal: No
Última menstruación: hace 15 años
Hijos: 3
MAMOGRAFÍA DIGITALIZADA BILATERAL CRÁNEO-CAUDAL Y MEDIO LATERAL OBLÍCUAS
No se observan alteraciones cutáneas ni del pezón.
Las mamas están compuestas por sectores dispersos de densidad fibroglandular (ACR tipo b).
En ambas mamas se observan algunas opacidades nodulares ovaladas, isodensas, circunscritas, que miden entre 4 y 7 mm de diámetro mayor.
Se evidencian calcificaciones vasculares incipientes en ambas mamas y una calcificación redondeada en la mama izquierda.
No se visualizan calcificaciones sospechosas de malignidad.
Imágenes nodulares con caracteres ganglionares, en la región pectoaxilar derecha.
No se cuenta con estudios previos para informe comparativo.
IMPRESIÓN DIAGNÓSTICA Y VALORACIÓN:
- Opacidades nodulares, de naturaleza a determinar, en ambas mamas.
- Calcificaciones con caracteres benignos en ambas mamas.
- BI-RADS ® 0 (según la ACR). Requerirá de estudio complementario.
RECOMENDACIONES:
- Se sugiere ecografía mamaria para posterior recategorización.